Edad: 41 años
Motivo del estudio: Reducción mamaria bilateral hace 10 años
Antecedentes familiares: No
Terapia hormonal: No
Última menstruación: el mes pasado
MAMOGRAFÍA DIGITALIZADA BILATERAL CRÁNEO-CAUDAL Y MEDIO LATERAL OBLÍCUAS
Las mamas están compuestas por sectores dispersos de densidad fibroglandular, observándose mayor confluencia estromal en ambas regiones retroareolares (ACR tipo b).
En ambas mamas impresionan algunas áreas de distorsión de la arquitectura parenquimatosa, a correlacionar con antecedente quirúrgico de la paciente.
Se evidencian calcificaciones puntiformes aisladas en ambas mamas.
No se visualizan calcificaciones sospechosas de malignidad.
Las regiones pectoaxilares fueron escasamente abarcadas.
No podemos realizar informe comparativo-evolutivo debido a que no contamos con estudios previos.
CONCLUSIÓN Y VALORACIÓN:
- Áreas de distorsión parenquimatosa en ambas mamas, en probable relación a cambios posquirúrgicos.
- Calcificaciones con caracteres benignos en ambas mamas.
- BI-RADS ® 2 (según la ACR).
RECOMENDACIONES:
- Se sugiere correlación con ecografía mamaria y/o con estudios anteriores debido al antecedente de la paciente.